Edad: 50 años
Indicación: Control
Antecedentes familiares: Prima(s)
Terapia hormonal: No
Última menstruación: hace 4 años
Número de hijos: 1

MAMOGRAFÍA DIGITAL BILATERAL CRÁNEO-CAUDAL Y MEDIO LATERAL OBLÍCUAS
NO SE OBSERVAN ALTERACIONES CUTÁNEAS NI DEL MAMELÓN.
LAS MAMAS SE PRESENTAN HETEROGÉNEAMENTE DENSAS QUE PODRÍA OCULTAR ALGUNOS NÓDULOS PEQUEÑOS (MAMAS TIPO C).
EN EL CSE, PLANO MEDIO DE LA MAMA DERECHA, SE VISUALIZA UNA IMAGEN NODULAR OVALADA, ISODENSA, CIRCUNSCRIPTA, DE 5 MM DE DIÁMETRO MAYOR, CON CARACTERES DE GANGLIO LINFÁTICO INTRAMAMARIO.
NO SE OBSERVAN CALCIFICACIONES SOSPECHOSAS.
SE EVIDENCIAN CALCIFICACIONES PUNTIFORMES AISLADAS EN AMBAS MAMAS.
IMÁGENES NODULARES CON CARACTERES GANGLIONARES EN AMBAS REGIONES PECTOAXILARES.
CONCLUSIÓN:
- MAMAS CON ÁREAS DENSAS.
- IMAGEN NODULAR CON CARÁCTER DE GLI EN MAMA DERECHA.
- CALCIFICACIONES CON CARACTERES BENIGNOS EN AMBAS MAMAS.
- BI-RADS 2 (Según la ACR).
RECOMENDACIONES:
- SE SUGIERE CORRELACIÓN CON ECOGRAFÍA MAMARIA DEBIDO AL PATRÓN MAMOGRÁFICO.